EDAD: 51 años
INDICACIÓN: Control
ANTECEDENTES FAMILIARES: No
TRATAMIENTO HORMONAL: No
FUM: el mes pasado
NÚMERO DE HIJOS: 3
MAMOGRAFÍA DIGITALIZADA BILATERAL CRÁNEO-CAUDAL Y MEDIO LATERAL OBLÍCUAS
Las mamas impresionan ligeramente asimétricas, siendo la de mayor tamaño la del lado derecho.
No se observan alteraciones cutáneas ni del pezón.
Las mamas están compuestas por tejido adiposo casi en su totalidad (ACR tipo a).
No se observan calcificaciones sospechosas.
Se evidencian calcificaciones con caracteres cutáneos en ambas mamas.
Imágenes nodulares con caracteres ganglionares en ambas regiones pectoaxilares.
Sin cambios significativos con respecto a mamografía anterior.
CONCLUSIÓN:
- Calcificaciones con caracteres benignos en ambas mamas.
- BI-RADS ® 2 (según la ACR).
RECOMENDACIONES:
- Se sugiere control mamográfico anual.